Edad: 55 años
Motivo: Control
Historia familiar: Madre
Tratamiento hormonal: Si
FUM: hace 2 años
Número de hijos: 2

MAMOGRAFÍA DIGITALIZADA BILATERAL CRÁNEO-CAUDAL Y MEDIO LATERAL OBLÍCUAS
No se observan alteraciones cutáneas ni del pezón.
Las mamas están compuestas por sectores dispersos de densidad fibroglandular (ACR tipo b).
Se evidencian calcificaciones vasculares incipientes en ambas mamas.
No se visualizan calcificaciones sospechosas de malignidad.
Imágenes nodulares con caracteres ganglionares en ambas regiones pectoaxilares.
No se cuenta con estudios previos para informe comparativo.
IMPRESIÓN DIAGNÓSTICA Y VALORACIÓN:
- Calcificaciones con caracteres benignos en ambas mamas.
- BI-RADS ® 2 (según la ACR).
RECOMENDACIONES:
- Se sugiere correlación con ecografía mamaria y control mamográfico anual.